Edad: 43 años
Motivo del estudio: Primer control mamográfico
Historia familiar: No
Terapia hormonal: No
FUM: este mes
Número de hijos: 2
MAMOGRAFÍA DIGITALIZADA BILATERAL CRÁNEO-CAUDAL Y MEDIO LATERAL OBLÍCUAS
No se observan alteraciones cutáneas ni del pezón.
Las mamas están compuestas por sectores dispersos de densidad fibroglandular (ACR tipo b).
En ambas mamas se visualizan al menos tres imágenes nodulares ovaladas, isodensas, circunscritas, una en el CSE, plano posterior de la mama derecha, de 8 mm de diámetro, y dos en la mama izquierda, la de mayor tamaño se ubica en el CSE, plano posterior, de 5 mm y la de menor tamaño, en la unión de cuadrantes internos, plano medio, de 4 mm de diámetro mayor, con caracteres de ganglios linfáticos intramamarios.
Se evidencian calcificaciones redondeadas aisladas en ambas mamas.
No se visualizan calcificaciones sospechosas de malignidad.
Imágenes nodulares con caracteres ganglionares, en ambas regiones pectoaxilares.
No se cuenta con estudios previos para informe comparativo.
CONCLUSIÓN Y VALORACIÓN:
- Imágenes nodulares con caracteres de GLI en ambas mamas.
- Calcificaciones con caracteres benignos en ambas mamas.
- BI-RADS ® 2 (según la ACR).
RECOMENDACIONES:
- Se sugiere correlación con ecografía mamaria y control mamográfico anual.